Edad: 64 años
Motivo: Control
Antecedentes familiares: No
Terapia hormonal: No
FUM: hace 15 años
Número de hijos: 3
MAMOGRAFÍA DIGITAL BILATERAL CRÁNEO-CAUDAL Y MEDIO LATERAL OBLÍCUAS
NO SE OBSERVAN ALTERACIONES CUTÁNEAS. IMPRESIONA PEZÓN UMBILICADO BILATERAL.-
LAS MAMAS ESTÁN COMPUESTAS POR TEJIDO ADIPOSO CASI EN SU TOTALIDAD (TIPO A).
NO SE OBSERVAN CALCIFICACIONES SOSPECHOSAS.
SE EVIDENCIAN CALCIFICACIONES VASCULARES, REDONDEADAS Y PUNTIFORMES AISLADAS EN AMBAS MAMAS.-
IMÁGENES NODULARES CON CARACTERES GANGLIONARES EN REGIÓN PECTOAXILAR IZQUIERDA.
CONCLUSIÓN:
- CALCIFICACIONES CON CARACTERES BENIGNOS EN AMBAS MAMAS.-
- BI-RADS 2 (Según la ACR).
RECOMENDACIONES:
- SE SUGIERE CONTROL ANUAL.